Edad: 64 años
Motivo del estudio: Control
Antecedentes familiares: No
Terapia hormonal: No
Última menstruación: hace 30 años
Hijos: 6

MAMOGRAFÍA DIGITALIZADA BILATERAL CRÁNEO-CAUDAL Y MEDIO LATERAL OBLÍCUAS
No se observan alteraciones cutáneas ni del pezón.
Las mamas están compuestas por sectores dispersos de densidad fibroglandular, observándose mayor confluencia estromal en ambas regiones retroareolares (ACR tipo b).
Se evidencian calcificaciones vasculares en ambas mamas y una redondeada en la mama izquierda.
No se visualizan calcificaciones sospechosas de malignidad.
Las regiones pectoaxilares abarcadas se presentan libres.
No se cuenta con estudios previos para informe comparativo.
IMPRESIÓN DIAGNÓSTICA Y VALORACIÓN:
- Calcificaciones con caracteres benignos en ambas mamas.
- BI-RADS ® 2 (según la ACR).
RECOMENDACIONES:
- Se sugiere correlación con ecografía mamaria y control mamográfico anual.